EDAD: 67 años
INDICACIÓN: Control
ANTECEDENTES FAMILIARES: No
TRATAMIENTO HORMONAL: No
FUM: hace 19 años
NÚMERO DE HIJOS: 12

MAMOGRAFÍA DIGITAL BILATERAL CRÁNEO-CAUDAL Y MEDIO LATERAL OBLÍCUAS
NO SE OBSERVAN ALTERACIONES CUTÁNEAS NI DEL MAMELÓN.
LAS MAMAS ESTÁN COMPUESTAS POR TEJIDO ADIPOSO CASI EN SU TOTALIDAD (TIPO A).
NO SE OBSERVAN CALCIFICACIONES SOSPECHOSAS.
SE EVIDENCIAN CALCIFICACIONES VASCULARES EN AMBAS MAMAS.
IMÁGENES NODULARES VISUALIZADAS PARCIALMENTE, CON CARACTERES GANGLIONARES, EN LA REGIÓN PECTOAXILAR DERECHA.
CONCLUSIÓN:
- CALCIFICACIONES CON CARACTERES BENIGNOS EN AMBAS MAMAS.
- BI-RADS 2 (Según la ACR).
RECOMENDACIONES:
- SE SUGIERE CONTROL ANUAL.